Edad: 66 años
Motivo: Control
Historia familiar: No
Terapia hormonal: No
FUM: hace 12 años
Número de hijos: 0
MAMOGRAFÍA DIGITAL BILATERAL CRÁNEO-CAUDAL Y MEDIO LATERAL OBLÍCUAS
NO SE OBSERVAN ALTERACIONES CUTÁNEAS. IMPRESIONA PEZÓN UMBILICADO IZQUIERDO.
LAS MAMAS ESTÁN COMPUESTAS POR SECTORES DISPERSOS DE DENSIDAD FIBROGLANDULAR (MAMAS TIPO B).
EN EL CSE, PLANO MEDIO DE LA MAMA IZQUIERDA, SE VISUALIZA UN ÁREA DE ASIMETRÍA FOCAL, LA CUAL PODRÍA CORRESPONDER A UNA SUPERPOSICIÓN ESTROMAL Y REQUERIRÁ DE IMÁGENES ADICIONALES.
NO SE OBSERVAN CALCIFICACIONES SOSPECHOSAS.
SE EVIDENCIAN CALCIFICACIONES PUNTIFORMES AISLADAS EN AMBAS MAMAS.
IMAGEN NODULAR PARCIALMENTE VISUALIZADO CON CARÁCTER GANGLIONAR, EN LA REGIÓN PECTOAXILAR IZQUIERDA.-
CONCLUSIÓN:
- ÁREA DE DENSIDAD FOCAL ASIMÉTRICA EN MAMA IZQUIERDA.
- CALCIFICACIONES CON CARACTERES BENIGNOS EN AMBAS MAMAS.
- BI-RADS 0 (Según la ACR). Requerirá de imágenes adicionales.
RECOMENDACIONES:
- SE SUGIERE ESTUDIO COMPLEMENTARIO DE ECOGRAFÍA MAMARIA Y COMPARACIÓN CON ESTUDIOS ANTERIORES.